Edad: 71 años
Indicación: Control
Antecedentes familiares: No
Terapia hormonal: No
Última menstruación: hace 26 años
Hijos: 6

MAMOGRAFÍA DIGITALIZADA BILATERAL CRÁNEO-CAUDAL Y MEDIO LATERAL OBLÍCUAS
Las mamas están compuestas por sectores dispersos de densidad fibroglandular (ACR tipo b).
En la región supra areolar de la mama izquierda, se observa retracción cutánea con ligera distorsión de la arquitectura parenquimatosa, a correlacionar con antecedente quirúrgico.
Se evidencian calcificaciones vasculares incipientes en ambas mamas.
No se visualizan calcificaciones sospechosas de malignidad.
Imágenes nodulares con caracteres ganglionares en ambas regiones pectoaxilares.
No se cuenta con estudios previos para informe comparativo.
CONCLUSIÓN Y VALORACIÓN:
- Área de distorsión parenquimatosa en mama izquierda, en probable relación a cambios posquirúrgicos.
- Calcificaciones con caracteres benignos en ambas mamas.
- BI-RADS ® 2 (según la ACR).
RECOMENDACIONES:
- Se sugiere control mamográfico anual.